Edad: 55 años
Indicación: Control
Antecedentes familiares: Tía(s)
Terapia hormonal: T4
FUM: hace 10 años
Número de hijos: 3
MAMOGRAFÍA DIGITAL BILATERAL CRÁNEO-CAUDAL Y MEDIO LATERAL OBLÍCUAS
NO SE OBSERVAN ALTERACIONES CUTÁNEAS NI DEL MAMELÓN.
LAS MAMAS ESTÁN COMPUESTAS POR SECTORES DISPERSOS DE DENSIDAD FIBROGLANDULAR (MAMAS TIPO B).
NO SE OBSERVAN CALCIFICACIONES SOSPECHOSAS.
SE VISUALIZAN CALCIFICACIONES PUNTIFORMES AISLADAS EN AMBAS MAMAS.
LAS REGIONES PECTOAXILARES ABARCADAS SE PRESENTAN LIBRES.
EN ESTUDIO ACTUAL IMPRESIONA UNA LIGERA DISMINUCIÓN DE LA DENSIDAD MAMARIA, EN REALCIÓN A MAMOGRAFÍA ANTERIOR REALIZADA EN FECHA 26-03-19 EN ESTE MISMO SERVICIO.
CONCLUSIÓN:
- CALCIFICACIONES CON CARACTERES BENIGNOS EN AMBAS MAMAS.
- BI-RADS 2 (Según la ACR).
RECOMENDACIONES:
- SE SUGIERE CORRELACIÓN CON ECOGRAFÍA MAMARIA Y CONTROL MAMOGRÁFICO ANUAL.